Edad: 58 años
Indicación: Control
Antecedentes familiares: No
Tratamiento hormonal: No
FUM: hace 15 años
Número de hijos: 3

MAMOGRAFÍA DIGITALIZADA BILATERAL CRÁNEO-CAUDAL Y MEDIO LATERAL OBLÍCUAS
No se observan alteraciones cutáneas ni del pezón.
Las mamas están compuestas por tejido adiposo casi en su totalidad (ACR tipo a).
No se observan calcificaciones sospechosas de malignidad.
Imágenes nodulares con caracteres ganglionares, en la región pectoaxilar derecha.
No se cuenta con estudios previos para informe comparativo.
IMPRESIÓN DIAGNÓSTICA Y VALORACIÓN:
- Mamografía dentro de los parámetros normales para la edad de la paciente.
- BI-RADS ® 1 (según la ACR).
RECOMENDACIONES:
- Se sugiere control mamográfico anual.